Edad: 78 años
Motivo del estudio: Control
Antecedentes familiares: No
Terapia hormonal: No
FUM: hace 31 años
Hijos: 5

MAMOGRAFÍA DIGITALIZADA BILATERAL CRÁNEO-CAUDAL Y MEDIO LATERAL OBLÍCUAS
No se observan alteraciones cutáneas ni del pezón.
Las mamas están compuestas por tejido adiposo casi en su totalidad (ACR tipo a).
No se logra apreciar nódulos, asimetrías ni áreas de distorsión parenquimatosa.
No se visualizan calcificaciones sospechosas de malignidad.
Se evidencian calcificaciones vasculares en ambas mamas.
Imágenes nodulares con caracteres ganglionares, en ambas regiones pectoaxilares.
Región pectoaxilar izquierda prominente, a expensas de tejido adiposo.
No se cuenta con estudios previos para informe comparativo.
CONCLUSIÓN:
- Calcificaciones con caracteres benignos en ambas mamas.
- BI-RADS ® 2 (según la ACR).
RECOMENDACIONES:
- Se sugiere control mamográfico anual.